Edad: 57 años
Motivo del estudio: Control
Historia familiar: Tía(s)
Terapia hormonal: No
Última menstruación: hace 11 años
Número de hijos: 2
MAMOGRAFÍA DIGITALIZADA BILATERAL CRÁNEO-CAUDAL Y MEDIO LATERAL OBLÍCUAS
No se observan alteraciones cutáneas ni del pezón.
Las mamas están compuestas por tejido adiposo casi en su totalidad (ACR tipo a).
No se visualizan calcificaciones sospechosas de malignidad.
Se evidencian calcificaciones vasculares incipientes y anulares difusas en ambas mamas.
Imagen nodular visualizado parcialmente, con carácter ganglionar, en la región pectoaxilar izquierda.
Sin cambios significativos con respecto a mamografías anteriores.
Ecografía mamaria previa informa mamas ecográficamente normales.
CONCLUSIÓN:
- Calcificaciones con caracteres benignos en ambas mamas.
- BI-RADS ® 2 (según la ACR).
RECOMENDACIONES:
- Se sugiere control mamográfico anual.